Edad: 48 años
Motivo del estudio: Control
Antecedentes familiares: Tía(s)
Tratamiento hormonal: No
FUM: hace 1 año
Número de hijos: 2

MAMOGRAFÍA DIGITALIZADA BILATERAL CRÁNEO-CAUDAL Y MEDIO LATERAL OBLÍCUAS
No se observan alteraciones cutáneas ni del pezón.
Las mamas están compuestas por sectores dispersos de densidad fibroglandular (ACR tipo b).
No se visualizan calcificaciones sospechosas.
Se evidencian calcificaciones anulares en ambas mamas.
Imágenes nodulares con caracteres ganglionares en ambas regiones pectoaxilares.
Sin cambios significativos con respecto a mamografía anterior.
CONCLUSIÓN:
- Calcificaciones con caracteres benignos en ambas mamas.
- BI-RADS ® 2 (según la ACR).
RECOMENDACIONES:
- Se sugiere control anual.